EDAD: 63 años
INDICACIÓN: Control
HISTORIA FAMILIAR: No
TRATAMIENTO HORMONAL: No
FUM: hace 11 años
NÚMERO DE HIJOS: 3

MAMOGRAFÍA DIGITALIZADA BILATERAL CRÁNEO-CAUDAL Y MEDIO LATERAL OBLÍCUAS
No se observan alteraciones cutáneas ni del pezón.
Las mamas están compuestas por sectores dispersos de densidad fibroglandular (ACR tipo b).
Se evidencian calcificaciones vasculares en ambas mamas y calcificaciones redondeadas aisladas en la mama derecha.
No se visualizan calcificaciones sospechosas de malignidad.
Imágenes nodulares con caracteres ganglionares en ambas regiones pectoaxilares.
No se cuenta con estudios previos para informe comparativo.
CONCLUSIÓN:
- Calcificaciones con caracteres benignos en ambas mamas.
- BI-RADS ® 2 (según la ACR).
RECOMENDACIONES:
- Se sugiere control mamográfico anual.